Edad: 53 años
Motivo del estudio: Nódulo en mama derecha
Antecedentes familiares: No
Tratamiento hormonal: No
FUM: el mes pasado
Número de hijos: 4

MAMOGRAFÍA DIGITAL BILATERAL CRÁNEO-CAUDAL Y MEDIO LATERAL OBLÍCUAS
NO SE OBSERVAN ALTERACIONES CUTÁNEAS NI DEL MAMELÓN.
LAS MAMAS SE PRESENTAN HETEROGÉNEAMENTE DENSAS, QUE PODRÍA OCULTAR ALGUNOS NÓDULOS PEQUEÑOS (MAMAS TIPO C).
NO SE OBSERVAN CALCIFICACIONES SOSPECHOSAS.
SE VISUALIZAN CALCIFICACIONES VASCULARES INCIPIENTES Y PUNTIFORMES AISLADAS EN AMBAS MAMAS.
IMÁGENES NODULARES CON CARACTERES GANGLIONARES EN AMBAS REGIONES PECTOAXILARES.
SIN CAMBIOS SIGNIFICATIVOS CON RESPECTO A MAMOGRAFÍAS ANTERIORES REALIZADAS EN EL 2019 Y 2020 EN ESTE MISMO SERVICIO.
CONCLUSIÓN:
- MAMAS CON ÁREAS DENSAS.
- CALCIFICACIONES CON CARACTERES BENIGNOS EN AMBAS MAMAS.
- BI-RADS 2 (Según la ACR).
ECOGRAFÍA MAMARIA REALIZADA EN FECHA 23-11-20 INFORMA FORMACIONES QUÍSTICAS EN MAMA DERECHA.
RECOMENDACIONES:
- SE SUGIERE CORRELACIÓN CON ECOGRAFÍA MAMARIA ACTUALIZADA Y CONTROLES SEGÚN CRITERIO DEL MÉDICO TRATANTE.